Edad: 41 años
Motivo: Primer control mamográfico
Historia familiar: No
Terapia hormonal: No
Última menstruación: el mes pasado
Hijos: 2

MAMOGRAFÍA DIGITAL BILATERAL CRÁNEO-CAUDAL Y MEDIO LATERAL OBLÍCUAS
NO SE OBSERVAN ALTERACIONES CUTÁNEAS NI DEL MAMELÓN.
LAS MAMAS ESTÁN COMPUESTAS POR SECTORES DISPERSOS DE DENSIDAD FIBROGLANDULAR (TIPO B).
EN LA INCIDENCIA CC, REGIÓN EXTERNA, PLANO MEDIO DE LA MAMA IZQUIERDA, SE VISUALIZA UN ÁREA DE ASIMETRÍA, DE ASPECTO NODULAR, LA CUAL PODRÍA CORRESPONDER A UNA SUPERPOSICIÓN ESTROMAL Y REQUERIRÁ DE EVALUACIÓN COMPLEMENTARIA.
NO SE OBSERVAN CALCIFICACIONES SOSPECHOSAS.
IMÁGENES NODULARES VISUALIZADOS PARCIALMENTE, CON CARACTERES GANGLIONARES, EN AMBAS REGIONES PECTOAXILARES.
CONCLUSIÓN:
- ÁREA DE ASIMETRÍA EN MAMA IZQUIERDA.
- BI-RADS 0 (Según la ACR). Requerirá de estudio complementario.
RECOMENDACIONES:
- SE SUGIERE ECOGRAFÍA MAMARIA PARA POSTERIOR RECATEGORIZACIÓN.